Edad: 41 años
Motivo: Control
Antecedentes familiares: No
Tratamiento hormonal: No
FUM: el mes pasado
Hijos: 0

MAMOGRAFÍA DIGITALIZADA BILATERAL CRÁNEO-CAUDAL Y MEDIO LATERAL OBLÍCUAS
No se observan alteraciones cutáneas ni del pezón.
Las mamas son muy densas, lo que disminuye la sensibilidad mamográfica (ACR tipo d).
En ambas mamas impresionan algunas áreas de asimetrías, de aspecto nodular, las cuales requerirán de evaluación complementaria.
No se visualizan calcificaciones sospechosas de malignidad.
Imágenes nodulares con caracteres ganglionares, en ambas regiones pectoaxilares.
No se cuenta con estudios anteriores para informe comparativo.
CONCLUSIÓN Y VALORACIÓN:
- Mamas densas.
- Asimetrías nodulares bilaterales.
- BI-RADS ® 0 (según la ACR). Requerirá de estudio complementario.
RECOMENDACIONES:
- Se sugiere ecografía mamaria para posterior recategorización.